EDAD: 48 años
INDICACIÓN: Control
ANTECEDENTES FAMILIARES: Tía(s)
TERAPIA HORMONAL: No
ÚLTIMA MENSTRUACIÓN: hace 11 meses
NÚMERO DE HIJOS: 4

MAMOGRAFÍA DIGITALIZADA BILATERAL CRÁNEO-CAUDAL Y MEDIO LATERAL OBLÍCUAS
No se observan alteraciones cutáneas ni del pezón.
Las mamas están compuestas por sectores dispersos de densidad fibroglandular (ACR tipo b).
No se visualizan calcificaciones sospechosas de malignidad.
Imagen nodular visualizado parcialmente, con carácter ganglionar, en la región pectoaxilar derecha.
Impresiona una ligera disminución de la densidad mamaria, en relación a estudio anterior.
CONCLUSIÓN Y VALORACIÓN:
- Mamografía dentro de los parámetros normales para la edad de la paciente.
- BI-RADS ® 1 (según la ACR).
RECOMENDACIONES:
- Se sugiere correlación con ecografía mamaria y control mamográfico anual.